Edad: 72 años
Motivo del estudio: Control
Historia familiar: No
Terapia hormonal: No
Última menstruación: hace 18 años
Hijos: 6
MAMOGRAFÍA DIGITALIZADA BILATERAL CRÁNEO-CAUDAL Y MEDIO LATERAL OBLÍCUAS
No se observan alteraciones cutáneas ni del pezón.
Las mamas están compuestas por sectores dispersos de densidad fibroglandular (ACR tipo b).
No se visualizan calcificaciones sospechosas de malignidad.
Se evidencian calcificaciones vasculares incipientes y puntiformes aisladas en ambas mamas y una calcificación redondeada aislada en la mama derecha.
Imágenes nodulares con caracteres ganglionares en ambas regiones pectoaxilares.
CONCLUSIÓN:
- Calcificaciones con caracteres benignos en ambas mamas.
- BI-RADS ® 2 (según la ACR).
RECOMENDACIONES:
- Se sugiere control mamográfico anual.